Edad: 36 años
Indicación: Control
Historia familiar: No
Terapia hormonal: No
Última menstruación: el mes pasado
Número de hijos: 0
MAMOGRAFÍA DIGITALIZADA BILATERAL CRÁNEO-CAUDAL Y MEDIO LATERAL OBLÍCUAS
No se observan alteraciones cutáneas ni del pezón.
Las mamas están compuestas por sectores dispersos de densidad fibroglandular (mamas tipo b).
No se observan calcificaciones sospechosas.
Imagen nodular con carácter ganglionar, en la región pectoaxilar izquierda.
En estudio actual impresiona una ligera disminución de la densidad mamaria y no delimitamos imagen nodular en mama derecha, en relación a mamografía anterior.
CONCLUSIÓN:
- Mamografía dentro de los parámetros normales para la edad de la paciente.
- Bi-rads 1 (según la ACR).
RECOMENDACIONES:
- Se sugiere correlación con ecografía mamaria y controles según criterio del médico tratante.